Edad: 59 años
Indicación: Control
Historia familiar: No
Terapia hormonal: No
FUM: hace 11 años
Número de hijos: 2

MAMOGRAFÍA DIGITALIZADA BILATERAL CRÁNEO-CAUDAL Y MEDIO LATERAL OBLÍCUAS
No se observan alteraciones cutáneas. Impresiona pezón umbilicado derecho.
Las mamas están compuestas por tejido adiposo casi en su totalidad (ACR tipo a).
No se visualizan calcificaciones sospechosas de malignidad.
Se evidencian calcificaciones vasculares incipientes en ambas mamas.
Imágenes nodulares con caracteres ganglionares en ambas regiones pectoaxilares.
Sin cambios significativos con respecto a mamografía anterior.
Última ecografía mamaria con la que contamos informa mamas ecográficamente normales.
CONCLUSIÓN:
- Calcificaciones con caracteres benignos en ambas mamas.
- BI-RADS ® 2 (según la ACR).
RECOMENDACIONES:
- Se sugiere correlación con ecografía mamaria actualizada y control mamográfico anual.